EDAD: 77 años
MOTIVO DEL ESTUDIO: Primer control mamográfico
HISTORIA FAMILIAR: No
TRATAMIENTO HORMONAL: No
FUM: hace 37 años
NÚMERO DE HIJOS: 9
MAMOGRAFÍA DIGITALIZADA BILATERAL CRÁNEO-CAUDAL Y MEDIO LATERAL OBLÍCUAS
No se observan alteraciones cutáneas ni del pezón.
Las mamas están compuestas por tejido adiposo casi en su totalidad (ACR tipo a).
En la unión de cuadrantes externos, plano medio de la mama izquierda, se visualiza una imagen nodular ovalada, isodensa, circunscripta, de 5 mm de diámetro mayor, con caracteres de ganglio linfático intramamario.
Se evidencian calcificaciones vasculares en ambas mamas.
No se visualizan calcificaciones sospechosas de malignidad.
Imágenes nodulares con caracteres ganglionares, en ambas regiones pectoaxilares.
No se cuenta con estudios previos para informe comparativo.
CONCLUSIÓN Y VALORACIÓN:
- Imagen nodular con carácter de GLI en mama izquierda.
- Calcificaciones con caracteres benignos en ambas mamas.
- BI-RADS ® 2 (según la ACR).
RECOMENDACIONES:
- Se sugiere control mamográfico anual.